Edad: 31 años
Motivo del estudio: Primer control mamográfico
Antecedentes familiares: Prima(s)
Tratamiento hormonal: ACO
FUM: este mes

MAMOGRAFÍA DIGITALIZADA BILATERAL CRÁNEO-CAUDAL Y MEDIO LATERAL OBLÍCUAS
No se observan alteraciones cutáneas ni del pezón.
Las mamas son muy densas, lo que disminuye la sensibilidad mamográfica (ACR tipo d).
No se observan calcificaciones sospechosas de malignidad.
Imágenes nodulares con caracteres ganglionares, en ambas regiones pectoaxilares.
No se cuenta con estudios previos para informe comparativo.
IMPRESIÓN DIAGNÓSTICA Y VALORACIÓN:
- Mamas densas.
- BI-RADS ® 1 (según la ACR).
RECOMENDACIONES:
- Se sugiere correlación con ecografía mamaria debido al patrón mamográfico.